Edad: 44 años
Motivo: Primer control mamográfico
Historia familiar: No
Terapia hormonal: No
Última menstruación: este mes
Hijos: 0
MAMOGRAFÍA DIGITALIZADA BILATERAL CRÁNEO-CAUDAL Y MEDIO LATERAL OBLÍCUAS
NO SE OBSERVAN ALTERACIONES CUTÁNEAS NI DEL PEZÓN.
LAS MAMAS SE PRESENTAN HETEROGÉNEAMENTE DENSAS QUE PODRÍAN OCULTAR ALGUNOS NÓDULOS PEQUEÑOS (MAMAS TIPO C).
EN EL CSE, PLANO ANTERIOR DE LA MAMA DERECHA, SE VISUALIZA UNA IMAGEN NODULAR OVALADA, ISODENSA, CIRCUNSCRITA, DE 6 MM DE DIÁMETRO MAYOR.
NO SE OBSERVAN CALCIFICACIONES SOSPECHOSAS.
SE EVIDENCIAN CALCIFICACIONES REDONDEADAS AISLADAS EN AMBAS MAMAS.
IMAGEN NODULAR CON CARÁCTER GANGLIONAR EN LA REGIÓN PECTOAXILAR IZQUIERDA.
CONCLUSIÓN:
- MAMAS CON ÁREAS DENSAS.
- IMAGEN NODULAR DE NATURALEZA A DETERMINAR EN MAMA DERECHA.
- CALCIFICACIONES CON CARACTERES BENIGNOS EN AMBAS MAMAS.
- BI-RADS 0 (Según la ACR). Requerirá de estudio complementario.
RECOMENDACIONES:
- SE SUGIERE ECOGRAFÍA MAMARIA PARA POSTERIOR RECATEGORIZACIÓN.